EDAD: 48 años
INDICACIÓN: Control
ANTECEDENTES FAMILIARES: No
TRATAMIENTO HORMONAL: No
FUM: este mes
NÚMERO DE HIJOS: 3
MAMOGRAFÍA DIGITALIZADA BILATERAL CRÁNEO-CAUDAL Y MEDIO LATERAL OBLÍCUAS
NO SE OBSERVAN ALTERACIONES CUTÁNEAS NI DEL PEZÓN.
LAS MAMAS SE PRESENTAN HETEROGÉNEAMENTE DENSAS QUE PODRÍA OCULTAR ALGUNOS NÓDULOS PEQUEÑOS (MAMAS TIPO C).
EN AMBAS MAMAS IMPRESIONAN ALGUNAS OPACIDADES NODULARES OVALADAS, ISODENSAS Y DE MÁRGENES OSCURECIDOS, LAS CUALES REQUERIRÁN DE EVALUACIÓN ECOGRÁFICA.
NO SE OBSERVAN CALCIFICACIONES SOSPECHOSAS.
SE VISUALIZAN CALCIFICACIONES REDONDEADAS AISLADAS EN AMBAS MAMAS.
LAS REGIONES PECTOAXILARES ABARCADAS SE PRESENTAN LIBRES.
CONCLUSIÓN:
- MAMAS CON ÁREAS DENSAS.
- OPACIDADES NODULARES DE NATURALEZA A DETERMINAR EN AMBAS MAMAS.
- CALCIFICACIONES CON CARACTERES BENIGNOS EN AMBAS MAMAS.
- BI-RADS 0 (Según la ACR). Requerirá de estudio complementario.
RECOMENDACIONES:
- SE SUGIERE ECOGRAFÍA MAMARIA PARA POSTERIOR RECATEGORIZACIÓN.